Edad: 37 años
Motivo: Primer control mamográfico
Antecedentes familiares: No
Tratamiento hormonal: ACO
FUM: el mes pasado
Número de hijos: 0
MAMOGRAFÍA DIGITALIZADA BILATERAL CRÁNEO-CAUDAL Y MEDIO LATERAL OBLÍCUAS
No se observan alteraciones cutáneas ni del pezón.
Las mamas se presentan heterogéneamente densas que podría ocultar algunos nódulos pequeños (ACR tipo c).
En ambas mamas impresionan algunas áreas de asimetrías, de aspecto nodular, las cuales requerirán de evaluación ecográfica complementaria.
No se visualizan calcificaciones sospechosas de malignidad.
Imágenes nodulares con caracteres ganglionares, en ambas regiones pectoaxilares.
No se cuenta con estudios previos para informe comparativo.
CONCLUSIÓN Y VALORACIÓN:
- Mamas con áreas densas.
- Asimetrías nodulares bilaterales.
- BI-RADS ® 0 (según la ACR).
RECOMENDACIONES:
- Se sugiere correlación con ecografía mamaria para posterior recategorización.